Edad: 44 años
Motivo del estudio: Control
Antecedentes familiares: No
Tratamiento hormonal: T4
FUM: el mes pasado
Hijos: 1

MAMOGRAFÍA DIGITALIZADA BILATERAL CRÁNEO-CAUDAL Y MEDIO LATERAL OBLÍCUAS
No se observan alteraciones cutáneas ni del pezón.
Las mamas son muy densas, lo que disminuye la sensibilidad mamográfica (tipo d).
No se observan calcificaciones sospechosas.
Se visualizan calcificaciones puntiformes aisladas en ambas mamas.
Imágenes nodulares con caracteres ganglionares en la región pectoaxilar izquierda.
Sin cambios significativos con respecto a mamografías anteriores.
CONCLUSIÓN:
- Mamas densas.
- Calcificaciones con caracteres benignos en ambas mamas.
- Bi-rads 2 (según la ACR).
RECOMENDACIONES:
- Se sugiere correlación con ecografía mamaria debido al patrón mamográfico.